Edad: 42 años
Motivo del estudio: Primer control mamográfico
Antecedentes familiares: No
Tratamiento hormonal: No
FUM: hace 1 año
Hijos: 1
MAMOGRAFÍA DIGITALIZADA BILATERAL CRÁNEO-CAUDAL Y MEDIO LATERAL OBLÍCUAS
NO SE OBSERVAN ALTERACIONES CUTÁNEAS NI DEL MAMELÓN.
LAS MAMAS SE PRESENTAN HETEROGÉNEAMENTE DENSAS QUE PODRÍA OCULTAR ALGUNOS NÓDULOS PEQUEÑOS (MAMAS TIPO C).
NO SE OBSERVAN CALCIFICACIONES SOSPECHOSAS.
IMÁGENES NODULARES CON CARACTERES GANGLIONARES EN AMBAS REGIONES PECTOAXILARES.
OBS: EN LA INCIDENCIAS DEL LADO IZQUIERDO SE EVIDENCIAN MÚLTIPLES IMÁGENES DENSAS LINEALES Y PUNTIFORMES, QUE CORRESPONDERÍAN A DEFECTOS ARTEFACTUALES.
CONCLUSIÓN:
- MAMAS CON ÁREAS DENSAS.
- BI-RADS 1 (Según la ACR).
RECOMENDACIONES:
- SE SUGIERE CORRELACIÓN CON ECOGRAFÍA MAMARIA DEBIDO AL PATRÓN MAMOGRÁFICO.